Edad: 43 años
Motivo del estudio: Primer control mamográfico
Historia familiar: No
Terapia hormonal: No
Última menstruación: el mes pasado
Número de hijos: 2
MAMOGRAFÍA DIGITALIZADA BILATERAL CRÁNEO-CAUDAL Y MEDIO LATERAL OBLÍCUAS
No se observan alteraciones cutáneas ni del pezón.
Las mamas están compuestas por sectores dispersos de densidad fibroglandular (ACR tipo b).
No se logra apreciar nódulos, asimetrías ni distorsión de la arquitectura parenquimatosa.
No se visualizan calcificaciones sospechosas de malignidad.
Las regiones pectoaxilares abarcadas se presentan libres.
No se cuenta con estudios anteriores para informe comparativo.
CONCLUSIÓN Y VALORACIÓN:
- Mamografía dentro de los parámetros normales para la edad de la paciente.
- BI-RADS ® 1 (según la ACR).
RECOMENDACIONES:
- Se sugiere control mamográfico anual.